EDAD: 90 años o más
INDICACIÓN: ¿Cancer de mama derecha?
ANTECEDENTES FAMILIARES: No
TERAPIA HORMONAL: No
ÚLTIMA MENSTRUACIÓN: hace 45 años
HIJOS: 6

MAMOGRAFÍA DIGITAL BILATERAL CRÁNEO-CAUDAL Y MEDIO LATERAL OBLÍCUAS
MAMAS ASIMÉTRICAS EN TAMAÑO Y DENSIDAD, SIENDO LA MÁS PEQUEÑA Y LA MÁS DENSA LA DEL LADO DERECHO.
MAMA DERECHA: CON ENGROSAMIENTO CUTÁNEO DIFUSO, RETRACCIÓN DEL PEZÓN Y UN PATRÓN RETICULAR, EN PROBABLE RELACIÓN A EDEMA. EN LA UNIÓN DE CUADRANTES INTERNOS, ABARCANDO LOS TRES PLANOS, SE VISUALIZA UNA MASA HIPERDENSA, OVALADA, DE MÁRGENES MAL DEFINIDOS, DE APROXIMADAMENTE 30 MM DE DIÁMETRO MAYOR. ADYACENTE A LA MISMA, SE VISUALIZAN OTRAS IMÁGENES NODULARES MÁS PEQUEÑAS, OVALADAS, ISODENSAS Y DE MÁRGENES OSCURECIDOS, LLAMANDO LA ATENCIÓN UNA DE ELLAS, LA CUAL IMPRESIONA DE FORMA IRREGULAR Y MARGEN INDISTINTO, DE 10 MM DE DIÁMETRO.
MAMA IZQUIERDA: COMPUESTA POR TEJIDO ADIPOSO CASI EN SU TOTALIDAD (MAMA TIPO A). EN LA UNIÓN DE CUADRANTES, PLANO POSTERIOR Y MEJOR VISUALIZADA EN LA INCIDENCIA MLO, SE OBSERVA UNA IMAGEN NODULAR OVALADA, HIPERDENSA Y MÁRGENES MAL DEFINIDOS, DE 11 MM DE DIÁMETRO MAYOR.
SE EVIDENCIAN CALCIFICACIONES VASCULARES Y REDONDEADAS EN AMBAS MAMAS.
NO PUDIMOS EVALUAR LAS REGIONES PECTOAXILARES, YA QUE FUERON ESCASAMENTE ABARCADAS.
CONCLUSIÓN:
DEBIDO A QUE EN LA ECTOSCOPÍA SE CONSTARON EN LA MAMA DERECHA, ALREDEDOR DEL PEZÓN Y DE LA AREOLA EROSIONES Y COSTRAS, COMPATIBLES CON DERMATITIS ECCEMATOSA CRÓNICA, ADEMÁS DE PÉRDIDA DE LÍQUIDO SANGUINOLENTO POR EL PEZÓN, SUGERIMOS DESCARTAR ENFERMEDAD DE PAGET DE ESE LADO.
- IMÁGENES NODULARES SOSPECHOSAS BILATERALES.
- BI-RADS 4C (Según la ACR).
RECOMENDACIONES:
- SE SUGIERE ECOGRAFÍA MAMARIA Y CARACTERIZACIÓN HISTOLÓGICA DE LOS NÓDULOS SOSPECHOSOS EN AMBAS MAMAS.